EDAD: 52 años
MOTIVO DEL ESTUDIO: Control
ANTECEDENTES FAMILIARES: No
TERAPIA HORMONAL: No
FUM: hace 1 año
HIJOS: 4
MAMOGRAFÍA DIGITALIZADA BILATERAL CRÁNEO-CAUDAL Y MEDIO LATERAL OBLÍCUAS
No se observan alteraciones cutáneas ni del pezón.
Las mamas están compuestas por sectores dispersos de densidad fibroglandular (ACR tipo b).
En el CSE, plano medio de la mama derecha, se visualiza una imagen nodular redondeada, isodensa, circunscrita, de 5 mm de diámetro, con caracteres de ganglio linfático intramamario.
No se observan calcificaciones sospechosas de malignidad.
Se evidencian calcificaciones vasculares incipientes en la mama derecha y calcificaciones puntiformes aisladas en ambas mamas.
Imágenes nodulares con caracteres ganglionares en la región pectoaxilar izquierda.
Sin cambios significativos con respecto a mamografía anterior.
CONCLUSIÓN Y VALORACIÓN:
- Imagen nodular con carácter de GLI en la mama derecha.
- Calcificaciones con caracteres benignos en ambas mamas.
- BI-RADS ® 2 (según la ACR).
RECOMENDACIONES:
- Se sugiere control mamográfico anual.